Edad: 55 años
Motivo del estudio: Primer control mamográfico
Historia familiar: No
Tratamiento hormonal: No
Última menstruación: hace 13 años
Hijos: 6
MAMOGRAFÍA DIGITALIZADA BILATERAL CRÁNEO-CAUDAL Y MEDIO LATERAL OBLÍCUAS
No se observan alteraciones cutáneas ni del pezón.
Las mamas están compuestas por sectores dispersos de densidad fibroglandular (ACR tipo b).
Se evidencian calcificaciones puntiformes aisladas en ambas mamas y dos calcificaciones anulares en la mama izquierda.
No se visualizan calcificaciones sospechosas de malignidad.
Las regiones pectoaxilares abarcadas se presentan libres.
No se cuenta con estudios previos para informe comparativo.
IMPRESIÓN DIAGNÓSTICA Y VALORACIÓN:
- Calcificaciones con caracteres benignos en ambas mamas.
- BI-RADS ® 2 (según la ACR).
RECOMENDACIONES:
- Se sugiere control anual.